Edad: 62 años
Motivo: Primer control mamográfico
Antecedentes familiares: No
Terapia hormonal: No
FUM: hace 17 años
Hijos: 11
MAMOGRAFÍA DIGITALIZADA BILATERAL CRÁNEO-CAUDAL Y MEDIO LATERAL OBLÍCUAS
NO SE OBSERVAN ALTERACIONES CUTÁNEAS. IMPRESIONA PEZÓN UMBILICADO IZQUIERDO.
LAS MAMAS ESTÁN COMPUESTAS POR TEJIDO ADIPOSO CASI EN SU TOTALIDAD (MAMAS TIPO A).
NO SE OBSERVAN CALCIFICACIONES SOSPECHOSAS.
SE EVIDENCIAN CALCIFICACIONES PUNTIFORMES AISLADAS EN AMBAS MAMAS, LINEALES GRUESAS EN LA MAMA DERECHA Y UNA ANULAR EN LA MAMA IZQUIERDA.
IMÁGENES NODULARES CON CARACTERES GANGLIONARES EN AMBAS REGIONES PECTOAXILARES.
CONCLUSIÓN:
- CALCIFICACIONES CON CARACTERES BENIGNOS EN AMBAS MAMAS.
- BI-RADS 2 (Según la ACR).
RECOMENDACIONES:
- SE SUGIERE CONTROL MAMOGRÁFICO ANUAL.